Edad: 44 años
Motivo: Primer control mamográfico
Antecedentes familiares: Abuela(s)
Tratamiento hormonal: No
Última menstruación: el mes pasado
Número de hijos: 0
MAMOGRAFÍA DIGITAL BILATERAL CRÁNEO-CAUDAL Y MEDIO LATERAL OBLÍCUAS
NO SE OBSERVAN ALTERACIONES CUTÁNEAS NI DEL MAMELÓN.
LAS MAMAS SE PRESENTAN HETEROGÉNEAMENTE DENSAS QUE PODRÍA OCULTAR ALGUNOS NÓDULOS PEQUEÑOS (MAMAS TIPO C).
EN AMBAS MAMAS IMPRESIONAN ALGUNAS OPACIADES NODULARES OVALADAS, ISODENSAS Y DE MÁRGENES OSCURECIDOS, QUE MIDEN ENTRE 4 Y 8 MM DE DIÁMETRO MAYOR.
NO SE OBSERVAN CALCIFICACIONES SOSPECHOSAS.
SE VISUALIZAN CALCIFICACIONES PUNTIFORMES AISLADAS EN AMBAS MAMAS.
IMAGEN NODULAR CON CARÁCTER GANGLIONAR, EN LA REGIÓN PECTOAXILAR DERECHA.
CONCLUSIÓN:
- MAMAS CON ÁREAS DENSAS.
- OPACIDADES NODULARES DE NATURALEZA A DETERMINAR EN AMBAS MAMAS.
- CALCIFICACIONES COM CARACTERES BENIGNOS EN AMBAS MAMAS.
- BI-RADS 0 (Según la ACR).
RECOMENDACIONES:
- SE SUGIERE ECOGRAFÍA MAMARIA PARA POSTERIOR RECATEGORIZACIÓN.